Edad: 54 años
Indicación: Cirugía conservadora de mama derecha por Cancer
Historia familiar: No
Tratamiento hormonal: No
Última menstruación: hace 9 años
Hijos: 1

MAMOGRAFÍA DIGITALIZADA BILATERAL CRÁNEO-CAUDAL Y MEDIO LATERAL OBLÍCUAS
Las mamas están compuestas por sectores dispersos de densidad fibroglandular, observándose mayor confluencia estromal en regiones retroareolares (mamas tipo b).
Se evidencia retracción del pezón bilateral.
En el CSE de la mama derecha, se visualiza retracción y engrosamiento cutáneo, con distorsión de la arquitectura parenquimatosa, asociada a clips quirúrgicos, a correlacionar con antecedente quirúrgico de la paciente.
No se observan calcificaciones sospechosas.
Se evidencian calcificaciones vasculares en ambas mamas.
Imagen nodular con carácter ganglionar en la región pectoaxilar izquierda. Región pectoaxilar derecha libre.
Ecografía mamaria previa informa sin hallazgos patológicos.
CONCLUSIÓN:
- Área de distorsión parenquimatosa en mama derecha, en probable relación a cambios posquirúrgicos.
- Calcificaciones con caracteres benignos en ambas mamas.
- Bi-rads 2 (según la ACR).
RECOMENDACIONES:
- Se sugiere correlación con ecografía mamaria actualizada y controles según criterio del médico tratante.